Edad: 58 años
Indicación: Control
Historia familiar: No
Tratamiento hormonal: No
Última menstruación: hace 18 años
Hijos: 3
MAMOGRAFÍA DIGITALIZADA BILATERAL CRÁNEO-CAUDAL Y MEDIO LATERAL OBLÍCUAS
No se observan alteraciones cutáneas ni del pezón.
Las mamas están compuestas por sectores dispersos de densidad fibroglandular (ACR tipo b).
En el CSE, plano medio de la mama derecha, se observan dos imágenes nodulares ovaladas, isodensas, circunscritas, de 5 mm de diámetro cada uno, con caracteres de ganglios linfáticos intramamario.
Se evidencian calcificaciones vasculares incipientes en ambas mamas.
No se visualizan calcificaciones sospechosas de malignidad.
Imágenes nodulares con caracteres ganglionares, en ambas regiones pectoaxilares.
No se cuenta con estudios previos para informe comparativo.
CONCLUSIÓN Y VALORACIÓN:
- Imágenes nodulares con caracteres de GLI en la mama derecha.
- Calcificaciones con caracteres benignos en ambas mamas.
- BI-RADS ® 2 (según la ACR).
RECOMENDACIONES:
- Se sugiere control mamográfico anual.